EDAD: 65 años
MOTIVO: La paciente refiere menopausia precoz
HISTORIA FAMILIAR: No
TERAPIA HORMONAL: No
FUM: hace 40 años
MAMOGRAFÍA DIGITALIZADA BILATERAL CRÁNEO-CAUDAL Y MEDIO LATERAL OBLÍCUAS
No se observan alteraciones cutáneas ni del pezón.
Las mamas están compuestas por sectores dispersos de densidad fibroglandular (ACR tipo b).
En el CSE, plano medio de la mama izquierda, impresiona un área de asimetría focal, la cual requerirá de evaluación complementaria.
Se evidencian calcificaciones vasculares incipientes en ambas mamas.
No se visualizan calcificaciones sospechosas de malignidad.
Imágenes nodulares con caracteres ganglionares en ambas regiones pectoaxilares.
No se cuenta con estudios previos para informe comparativo.
CONCLUSIÓN Y VALORACIÓN:
- Área de asimetría focal en mama izquierda.
- Calcificaciones con caracteres benignos en ambas mamas.
- BI-RADS ® 0 (según la ACR). Requerirá de estudio complementario.
RECOMENDACIONES:
- Se sugiere correlación con ecografía mamaria para posterior recategorización.